EDAD: 46 años
INDICACIÓN: Control
HISTORIA FAMILIAR: Prima(s)
TRATAMIENTO HORMONAL: No
ÚLTIMA MENSTRUACIÓN: hace 4 años
HIJOS: 1
MAMOGRAFÍA DIGITAL BILATERAL CRÁNEO-CAUDAL Y MEDIO LATERAL OBLÍCUAS
NO SE OBSERVAN ALTERACIONES CUTÁNEAS NI DEL MAMELÓN.-
LAS MAMAS SE PRESENTAN HETEROGÉNEAMENTE DENSAS QUE PODRÍA OCULTAR ALGUNOS NÓDULOS PEQUEÑOS (MAMAS TIPO C).-
NO SE OBSERVAN  CALCIFICACIONES SOSPECHOSAS.-
SE VISUALIZAN CALCIFICACIONES PUNTIFORMES AISLADAS EN AMBAS MAMAS.-
LAS REGIONES PECTOAXILARES ABARCADAS SE PRESENTAN LIBRES.-
CONCLUSIÓN:
- MAMAS CON ÁREAS DENSAS.-
- CALCIFICACIONES CON CARACTERES BENIGNOS EN AMBAS MAMAS.-
- BI-RADS 2 (Según la ACR).-
RECOMENDACIONES:
- SE SUGIERE ECOGRAFÍA MAMARIA DEBIDO AL PATRÓN MAMOGRÁFICO.-